Edad: 65 años
Motivo del estudio: Control
Antecedentes familiares: No
Terapia hormonal: No
Última menstruación: hace 17 años
Número de hijos: 5
MAMOGRAFÍA DIGITALIZADA BILATERAL CRÁNEO-CAUDAL Y MEDIO LATERAL OBLÍCUAS
NO SE OBSERVAN ALTERACIONES CUTÁNEAS NI DEL PEZÓN.
LAS MAMAS SE PRESENTAN HETEROGÉNEAMENTE DENSAS QUE PODRÍA OCULTAR ALGUNOS NÓDULOS PEQUEÑOS (MAMAS TIPO C).
NO SE OBSERVAN CALCIFICACIONES SOSPECHOSAS.
SE VISUALIZAN CALCIFICACIONES VASCULARES INCIPIENTES EN AMBAS MAMAS Y ANULARES EN LA MAMA IZQUIERDA.
IMÁGENES NODULARES CON CARACTERES GANGLIONARES EN AMBAS REGIONES PECTOAXILARES.
CONCLUSIÓN:
- MAMAS CON ÁREAS DENSAS.
- CALCIFICACIONES CON CARACTERES BENIGNOS EN AMBAS MAMAS.
- BI-RADS 2 (Según la ACR).
RECOMENDACIONES:
- SE SUGIERE CORRELACIÓN CON ECOGRAFÍA MAMARIA DEBIDO AL PATRÓN MAMOGRÁFICO Y CONTROL MAMOGRÁFICO ANUAL.